EDAD: 51 años
MOTIVO: Área de asimetría focal en mama derecha por mamografía
HISTORIA FAMILIAR: No
TERAPIA HORMONAL: No
ÚLTIMA MENSTRUACIÓN: hace 5 años
HIJOS: 1
MAMOGRAFÍA DIGITALIZADA BILATERAL CRÁNEO-CAUDAL Y MEDIO LATERAL OBLÍCUAS
NO SE OBSERVAN ALTERACIONES CUTÁNEAS NI DEL PEZÓN.
LAS MAMAS ESTÁN COMPUESTAS POR SECTORES DISPERSOS DE DENSIDAD FIBROGLANDULAR (MAMAS TIPO B).
EN LA REGIÓN RETROAREOLAR DE LA MAMA DERECHA, SE VISUALIZA UN ÁREA DE ASIMETRÍA FOCAL, YA VISUALIZADA EN MAMOGRAFÍA ANTERIOR DE FECHA 08-05-18 Y LA CUAL PODRÍA CORRESPONDER A UNA SUPERPOSICIÓN ESTROMAL YA QUE LA MISMA NO PORESENTA CAMBIOS SIGNIFICATIVOS.
NO SE OBSERVAN CALCIFICACIONES SOSPECHOSAS.
SE EVIDENCIAN CALCIFICACIONES PUNTIFORMES AISLADAS EN AMBAS MAMAS.
IMÁGENES NODULARES CON CARACTERES GANGLIONARES EN AMBAS REGIONES PECTOAXILARES.
CONCLUSIÓN:
- ÁREA DE ASIMETRÍA FOCAL EN MAMA DERECHA, SIN CAMBIOS CON RESPECTO A ESTUDIO ANTERIOR.
- CALCIFICACIONES CON CARACTERES BENIGOS EN AMBAS MAMAS.
- BI-RADS 2 (Según la ACR).
RECOMENDACIONES:
- SE SUGIERE CORRELACIÓN CON ECOGRAFÍA MAMARIA DEBIDO AL ANTECEDENTE DE LA PACIENTE Y CONTROL MAMOGRÁFICO ANUAL.